Edad: 61 años
Motivo del estudio: Control
Historia familiar: Prima(s)
Terapia hormonal: No
Última menstruación: hace 14 años
Hijos: 3
MAMOGRAFÍA DIGITAL BILATERAL CRÁNEO-CAUDAL Y MEDIO LATERAL OBLÍCUAS
NO SE OBSERVAN ALTERACIONES CUTÁNEAS NI DEL MAMELÓN.
LAS MAMAS ESTÁN COMPUESTAS POR SECTORES DISPERSOS DE DENSIDAD FIBROGLANDULAR (MAMAS TIPO B).
NO SE OBSERVAN CALCIFICACIONES SOSPECHOSAS.
SE VISUALIZAN CALCIFICACIONES VASCULARES Y PUNTIFORMES AISLADAS EN AMBAS MAMAS.
IMÁGENES NODULARES CON CARACTERES GANGLIONARES EN AMBAS REGIONES PECTOAXILARES.
SIN CAMBIOS SIGNIFICATIVOS CON RESPECTO A MAMOGRAFÍAS ANTERIORES REALIZADAS EN EL 2019, 2020 Y 2021 EN ESTE MISMO SERVICIO.
CONCLUSIÓN:
- CALCIFICACIONES CON CARACTERES BENIGNOS EN AMBAS MAMAS.
- BI-RADS 2 (Según la ACR).
RECOMENDACIONES:
- SE SUGIERE CONTROL MAMOGRÁFICO ANUAL.